EDAD: 47 años
MOTIVO: Control
HISTORIA FAMILIAR: No
TRATAMIENTO HORMONAL: Si
ÚLTIMA MENSTRUACIÓN: hace 1 año
NÚMERO DE HIJOS: 2
MAMOGRAFÍA DIGITAL BILATERAL CRÁNEO-CAUDAL Y MEDIO LATERAL OBLÍCUAS
NO SE OBSERVAN ALTERACIONES CUTÁNEAS NI DEL MAMELÓN.-
LAS MAMAS SE PRESENTAN HETEROGÉNEAMENTE DENSAS EN AMBAS REGIONES RETROAREOLARES, QUE PODRÍA OCULTAR ALGUNOS NÓDULOS PEQUEÑOS, EL RESTO DE LAS DOS MAMAS SE COMPONE DE SECTORES DISPERSOS DE DENSIDAD FIBROGLANDULAR (MAMAS TIPO C).-
NO SE OBSERVAN  CALCIFICACIONES SOSPECHOSAS.-
SE VISUALIZAN CALCIFICACIONES PUNTIFORMES AISLADAS EN AMBAS MAMAS.-
LAS REGIONES PECTOAXILARES ABARCADAS SE PRESENTAN LIBRES.-
CONCLUSIÓN:
- MAMAS CON ÁREAS DENSAS.-
- CALCIFICACIONES CON CARACTERES BENIGNOS EN AMBAS MAMAS.-
- BI-RADS 2 (Según la ACR).-
RECOMENDACIONES:
- SE SUGIERE CORRELACIÓN CON ECOGRAFÍA MAMARIA DEBIDO AL PATRÓN MAMOGRÁFICO.-